Edad: 40 años
Indicación: Primer control mamográfico
Historia familiar: No
Tratamiento hormonal: ACI
Última menstruación: el mes pasado
Hijos: 2

MAMOGRAFÍA DIGITALIZADA BILATERAL CRÁNEO-CAUDAL Y MEDIO LATERAL OBLÍCUAS
No se observan alteraciones cutáneas ni del pezón.
Las mamas se presentan heterogéneamente densas que podría ocultar algunos nódulos pequeños (ACR tipo c).
No se visualizan calcificaciones sospechosas de malignidad.
Se evidencian calcificaciones puntiformes aisladas en ambas mamas.
Imágenes nodulares con caracteres ganglionares en la región pectoaxilar derecha.
Ecografía mamaria previa informa mamas ecográficamente normales.
CONCLUSIÓN Y VALORACIÓN:
- Mamas con áreas densas.
- Calcificaciones con caracteres benignos en ambas mamas.
- BI-RADS ® 2 (según la ACR).
RECOMENDACIONES:
- Se sugiere control anual.